Edad: 51 años
Motivo: Cx de mama derecha por nódulo
Antecedentes familiares: No
Terapia hormonal: No
FUM: este mes
Número de hijos: 1

MAMOGRAFÍA DIGITAL BILATERAL CRÁNEO-CAUDAL Y MEDIO LATERAL OBLÍCUAS
LAS MAMAS SE PRESENTAN HETEROGÉNEAMENTE DENSAS QUE PODRÍA OCULTAR ALGUNOS NÓDULOS PEQUEÑOS (MAMAS TIPO C).
NO SE OBSERVAN CALCIFICACIONES SOSPECHOSAS.
SE VISUALIZAN CALCIFICACIONES PUNTIFORMES AISLADAS EN AMBAS MAMAS Y REDONDEADAS EN LA MAMA IZQUIERDA.
IMÁGENES NODULARES CON CARACTERES GANGLIONARES EN AMBAS REGIONES PECTOAXILARES.
SIN CAMBIOS SIGNIFICATIVOS CON RESPECTO A MAMOGRAFÍA ANTERIOR DE FECHA 11-09-17.
CONCLUSIÓN:
- MAMAS CON ÁREAS DENSAS.
- CALCIFICACIONES CON CARACTERES BENIGNOS EN AMBAS MAMAS.
- BI-RADS 2 (Según la ACR).
RECOMENDACIONES:
- SE SUGIERE CORRELACIÓN CON ECOGRAFÍA MAMARIA DEBIDO AL PATRÓN MAMOGRÁFICO.